Edad: 56 años
Indicación: Control
Antecedentes familiares: Tía(s)
Terapia hormonal: No
FUM: hace 1 año
Número de hijos: 4

MAMOGRAFÍA DIGITAL BILATERAL CRÁNEO-CAUDAL Y MEDIO LATERAL OBLÍCUAS
NO SE OBSERVAN ALTERACIONES CUTÁNEAS NI DEL MAMELÓN.
LAS MAMAS ESTÁN COMPUESTAS POR SECTORES DISPERSOS DE DENSIDAD FIBROGLANDULAR (MAMAS TIPO B).
NO SE OBSERVAN CALCIFICACIONES SOSPECHOSAS.
SE VISUALIZAN CALCIFICACIONES VASCULARES INCIPIENTES EN AMBAS MAMAS.
IMÁGENES NODULARES CON CARACTERES GANGLIONARES EN AMBAS REGIONES PECTOAXILARES.
EN ESTUDIO ACTUAL IMPRESIONA UNA LIGERA DISMINUCIÓN DE LA DENSIDAD MAMARIA, ADEMÁS DE CALCIFICACIONES VASCULARES INCIPIENTES, EN RELACIÓN A MAMOGRAFÍAS ANTERIORES REALIZADA EN EL 2018 Y 2019 EN ESTE MISMO SERVICIO.
CONCLUSIÓN:
- CALCIFICACIONES CON CARACTERES BENIGNOS EN AMBAS MAMAS.
- BI-RADS 2 (Según la ACR).
RECOMENDACIONES:
- SE SUGIERE CORRELACIÓN CON ECOGRAFÍA MAMARIA Y CONTROL MAMOGRÁFICO ANUAL.